Edad: 40 años
Indicación: Control
Antecedentes familiares: No
Terapia hormonal: No
Última menstruación: este mes
Hijos: 2

MAMOGRAFÍA DIGITALIZADA BILATERAL CRÁNEO-CAUDAL Y MEDIO LATERAL OBLÍCUAS
No se observan alteraciones cutáneas ni del pezón.
Las mamas están compuestas por sectores dispersos de densidad fibroglandular (ACR tipo b).
En la incidencia CC de la mama derecha, impresionan algunas áreas de asimetrías, de aspecto nodular, las cuales requerirán de evaluación ecográfica complementaria.
No se visualizan calcificaciones sospechosas de malignidad.
Imágenes nodulares con caracteres ganglionares, en ambas regiones pectoaxilares.
No se cuenta con estudios previos para informe comparativo.
CONCLUSIÓN Y VALORACIÓN:
- Asimetrías nodulares en la mama derecha.
- BI-RADS ® 0 (según la ACR).
RECOMENDACIONES:
- Se sugiere ecografía mamaria para posterior recategorización.